EDAD: 51 años
MOTIVO DEL ESTUDIO: Biopsia de mama derecha por microcalcificaciones en el 2016
ANTECEDENTES FAMILIARES: No
TERAPIA HORMONAL: No
FUM: hace 3 años
HIJOS: 2

MAMOGRAFÍA DIGITAL BILATERAL CRÁNEO-CAUDAL Y MEDIO LATERAL OBLÍCUAS
LAS MAMAS SE PRESENTAN HETEROGÉNEAMENTE DENSAS QUE PODRÍA OCULTAR ALGUNOS NÓDULOS PEQUEÑOS (MAMAS TIPO C).
EN LA INCIDENCIA CC, UNIÓN DE CUADRANTES, PLANO POSTERIOR DE LA MAMA DERECHA, SE VISUALIZA UN ÁREA DE DISTORSIÓN PARENQUIMATOSA, A CORRELACIONAR CON ANTECEDENTE QUIRÚRGICO.
NO SE OBSERVAN CALCIFICACIONES SOSPECHOSAS.
SE EVIDENCIAN CALCIFICACIONES PUNTIFORMES AISLADAS EN AMBAS MAMAS.
IMÁGENES NODULARES CON CARACTERES GANGLIONARES EN AMBAS REGIONES PECTOAXILARES.
SIN CAMBIOS SIGNIFICATIVOS CON RESPECTO A MAMOGRAFÍA ANTERIOR REALIZADA EL 04-01-21.
ECOGRAFÍA MAMARIA PRACTICADA EL 09-09-21 INFORMA CICATRIZ EN MAMA DERECHA.
CONCLUSIÓN:
- MAMAS CON ÁREAS DENSAS.
- ÁREA DE DISTORSIÓN PARENQUIMATOSA EN MAMA DERECHA, EN PROBLABLE RELACIÓN A CAMBIOS POSQUIRÚRGICOS.
- CALCIFICACIONES CON CARACTERES BENIGNOS EN AMBAS MAMAS.
- BI-RADS 2 (Según la ACR).
RECOMENDACIONES:
- SE SUGIERE CONTROL MAMOGRÁFICO ANUAL.